Edad: 39 años
Indicación: Cirugía de mama izquierda por nódulo
Historia familiar: Tía(s)
Terapia hormonal: No
Número de hijos: 1
MAMOGRAFÍA DIGITAL BILATERAL CRÁNEO-CAUDAL Y MEDIO LATERAL OBLÍCUAS
LAS MAMAS SE PRESENTAN HETEROGÉNEAMENTE DENSAS QUE PODRÍAN OCULTAR ALGUNOS NÓDULOS PEQUEÑOS (MAMAS TIPO C).
EN LA MAMA IZQUIERDA IMPRESIONAN ALGUNAS OPACIDADES NODULARES OVALADAS, ISODENSAS Y DE MÁRGENES OSCURECIDOS, QUE MIDEN ENTRE 4 Y 6 MM DE DIÁMETRO MAYOR.
NO SE OBSERVAN CALCIFICACIONES SOSPECHOSAS.
SE EVIDENCIAN CALCIFICACIONES PUNTIFORMES AISLADAS EN AMBAS MAMAS.
LAS REGIONES PECTOAXILARES ABARCADAS SE PRESENTAN LIBRES.
CONCLUSIÓN:
- MAMAS CON ÁREAS DENSAS.
- OPACIDADES NODULARES DE NATURALEZA A DETERMINAR EN MAMA IZQUIERDA.
- CALCIFICACIONES CON CARACTERES BENIGNOS EN AMBAS MAMAS.
- BI-RADS 0 (Según la ACR). Requerirá de estudio complementario.
RECOMENDACIONES:
- SE SUGIERE CORRELACIÓN CON ECOGRAFÍA MAMARIA PARA POSTERIOR RECATEGORIZACIÓN.